Edad: 68 años
Indicación: Control
Antecedentes familiares: No
Terapia hormonal: No
FUM: hace 19 años
Número de hijos: 5

MAMOGRAFÍA DIGITALIZADA BILATERAL CRÁNEO-CAUDAL Y MEDIO LATERAL OBLÍCUAS
No se observan alteraciones cutáneas ni del pezón.
Las mamas están compuestas por tejido adiposo casi en su totalidad (ACR tipo a).
En el CSE, plano medio de la mama derecha, se visualiza una imagen nodular ovalada, isodensa, circunscripta, de 6 mm de diámetro mayor, con caracteres de ganglio linfático intramamario.
No se visualizan calcificaciones sospechosas de malignidad.
Se evidencian calcificaciones vasculares incipientes en ambas mamas.
Imágenes nodulares con caracteres ganglionares, en ambas regiones pectoaxilares.
Región pectoaxilar izquierda ligeramente prominente, a expensas de tejido adiposo.
No se cuenta con estudios previos para informe comparativo.
CONCLUSIÓN Y VALORACIÓN:
- Imagen nodular con carácter de GLI en mama derecha.
- Calcificaciones con caracteres benignos en ambas mamas.
- BI-RADS ® 2 (según la ACR).
RECOMENDACIONES:
- Se sugiere control mamográfico anual.